Edad: 51 años
Motivo: Mastalgia izquierda
Historia familiar: No
Terapia hormonal: No
Última menstruación: hace 4 años
Hijos: 1
MAMOGRAFÍA DIGITALIZADA BILATERAL CRÁNEO-CAUDAL Y MEDIO LATERAL OBLÍCUAS
No se observan alteraciones cutáneas ni del pezón.
Las mamas se presentan heterogéneamente densas en ambas regiones retroareolares, que podría ocultar algunos nódulos pequeños, el resto de las dos mamas se compone de sectores dispersos de densidad fibroglandular (ACR tipo c).
Se evidencian calcificaciones vasculares incipientes y puntiformes aisladas en ambas mamas.
No se visualizan calcificaciones sospechosas de malignidad.
Imágenes nodulares con caracteres ganglionares en ambas regiones pectoaxilares, el del lado izquierdo parcialmente visualizado.
No se cuenta con estudios previos para informe comparativo.
IMPRESIÓN DIAGNÓSTICA Y VALORACIÓN:
- Mamas con áreas densas.
- Calcificaciones con caracteres benignos en ambas mamas.
- BI-RADS ® 2 (según la ACR).
RECOMENDACIONES:
- Se sugiere correlación con ecografía mamaria debido al patrón mamográfico.